Edad: 64 años
Motivo del estudio: Control
Historia familiar: No
Terapia hormonal: No
Última menstruación: hace 18 años
Número de hijos: 2

MAMOGRAFÍA DIGITALIZADA BILATERAL CRÁNEO-CAUDAL Y MEDIO LATERAL OBLÍCUAS
No se observan alteraciones cutáneas ni del pezón.
Las mamas son muy densas, lo que disminuye la sensibilidad mamográfica (ACR tipo d).
No se observan calcificaciones sospechosas.
Se visualizan calcificaciones redondeadas aisladas en ambas mamas.
Imágenes nodulares con caracteres ganglionares, en ambas regiones pectoaxilares.
CONCLUSIÓN:
- Mamas densas.
- Calcificaciones con caracteres benignos en ambas mamas.
- BI-RADS ® 2 (según la ACR).
RECOMENDACIONES:
- Se sugiere ecografía mamaria debido al patrón mamográfico.